Edad: 38 años
Motivo del estudio: Mama con prótesis - Control
Antecedentes familiares: No
Terapia hormonal: No
FUM: el mes pasado
Hijos: 1
MAMOGRAFÍA DIGITALIZADA BILATERAL CRÁNEO-CAUDAL Y MEDIO LATERAL OBLÍCUAS
Mamas de ubicación retroglandular.
Las mamas se presentan heterogéneamente densas que podría ocultar algunos nódulos pequeños (mamas tipo c).
Los implantes se presentan íntegros, sin deformaciones ni desplazamientos.
No se observan calcificaciones sospechosas.
Se visualiza una calcificación redondeada en la mama izquierda.
Imagen nodular visualizado parcialmente, con carácter ganglionar, en la región pectoaxilar derecha.
CONCLUSIÓN:
- Mamas con prótesis.
- Mamas con áreas densas.
- Calcificación con carácter benigno en la mama izquierda.
- Bi-rads 2 (según la ACR).
RECOMENDACIONES:
- Se sugiere correlación con ecografía mamaria y controles según criterio del médico tratante.